EDAD: 43 años
MOTIVO DEL ESTUDIO: Control
ANTECEDENTES FAMILIARES: No
TRATAMIENTO HORMONAL: DIU
FUM: el mes pasado
HIJOS: 4

MAMOGRAFÍA DIGITALIZADA BILATERAL CRÁNEO-CAUDAL Y MEDIO LATERAL OBLÍCUAS
No se observan alteraciones cutáneas ni del pezón.
Las mamas son muy densas, lo que disminuye la sensibilidad mamográfica (tipo d).
No se observan calcificaciones sospechosas.
Las regiones pectoaxilares abarcadas se presentan libres.
CONCLUSIÓN:
- Mamas densas.
- Bi-rads 1 (según la ACR).
RECOMENDACIONES:
- Se sugiere ecografía mamaria debido al patrón mamográfico.